Edad: 78 años
Motivo: Tumoración retroareolar izquierda
Historia familiar: No
Tratamiento hormonal: No
FUM: hace 33 años
Número de hijos: 10
MAMOGRAFÍA DIGITALIZADA BILATERAL CRÁNEO-CAUDAL Y MEDIO LATERAL OBLÍCUAS
Las mamas están compuestas por tejido adiposo casi en su totalidad (ACR tipo a).
En la región retroareolar de la mama izquierda, llama la atención una opacidad nodular hiperdensa, ovalada y de márgenes oscurecidos, de aproximadamente 30 mm de diámetro mayor, adyacente a la misma impresionan otras opacidades nodulares más pequeñas, algunas superpuestas, ya visualizadas en mamografía anterior.
No se visualizan calcificaciones sospechosas de malignidad.
Se evidencian calcificaciones vasculares en ambas mamas.
Las regiones pectoaxilares abarcadas se presentan libres.
CONCLUSIÓN:
- Opacidades nodulares en la mama izquierda, las cuales, según ecografía mamaria previa, corresponderían a formaciones quísticas simples.
- Calcificaciones con caracteres benignos en ambas mamas.
- BI-RADS ® 2 (según la ACR).
RECOMENDACIONES:
- Se sugiere correlación con ecografía mamaria actualizada y controles según criterio del médico tratante.